Edad: 59 años
Indicación: Control
Historia familiar: Hermana(s)
Terapia hormonal: No
FUM: hace 12 años
Hijos: 2

MAMOGRAFÍA DIGITALIZADA BILATERAL CRÁNEO-CAUDAL Y MEDIO LATERAL OBLÍCUAS
No se observan alteraciones cutáneas. Impresiona pezón umbilicado bilateral.
Las mamas están compuestas por sectores dispersos de densidad fibroglandular (ACR tipo b).
En ambas mamas impresionan algunas opacidades nodulares ovaladas, isodensas y de márgenes oscurecidos, que miden entre 3 y 6 mm de diámetro mayor, ya visualizadas en mamografía anterior.
No se observan calcificaciones sospechosas.
Se evidencian calcificaciones vasculares incipientes y puntiformes aisladas en ambas mamas.
Imágenes nodulares con caracteres ganglionares, en ambas regiones pectoaxilares.
CONCLUSIÓN:
- Opacidades nodulares de naturaleza a determinar en ambas mamas.
- Calcificaciones con caracteres benignos en ambas mamas.
- BI-RADS ® 0 (según la ACR).
RECOMENDACIONES:
- Se sugiere correlación con ecografía mamaria.